EDAD: 49 años
INDICACIÓN: Control
HISTORIA FAMILIAR: No
TERAPIA HORMONAL: No
FUM: hace 3 meses
NÚMERO DE HIJOS: 3
MAMOGRAFÍA DIGITALIZADA BILATERAL CRÁNEO-CAUDAL Y MEDIO LATERAL OBLÍCUAS
No se observan alteraciones cutáneas ni del pezón.
Las mamas se presentan heterogéneamente densas que podría ocultar algunos nódulos pequeños (ACR tipo c).
En el CSE, plano posterior de la mama derecha, se visualiza una imagen nodular ovalada, isodensa, circunscrita, de 7 mm de diámetro mayor. En el CSE, plano medio y posterior de la mama izquierda, se observan al menos cuatro imágenes nodulares de similares características, ya delimitadas en mamografía anterior, y que miden en promedio 5 mm de diámetro mayor (¿ganglios linfáticos intramamarios?).
Se evidencian calcificaciones puntiformes aisladas en ambas mamas y una calcificación redondeada en la mama derecha.
No se visualizan calcificaciones sospechosas de malignidad.
Imágenes nodulares con caracteres ganglionares en ambas regiones pectoaxilares.
CONCLUSIÓN Y VALORACIÓN:
- Mamas con áreas densas.
- Imágenes nodulares de naturaleza a determinar en ambas mamas.
- Calcificaciones con caracteres benignos en ambas mamas.
- BI-RADS ® 0 (según la ACR). Requerirá de estudio complementario.
RECOMENDACIONES:
- Se sugiere correlación con ecografía mamaria para posterior recategorización.